Edad: 44 años
Motivo: Mastalgia bilateral - Control
Historia familiar: No
Tratamiento hormonal: No
FUM: hace 4 años
Hijos: 3
MAMOGRAFÍA DIGITAL BILATERAL CRÁNEO-CAUDAL Y MEDIO LATERAL OBLÍCUAS
NO SE OBSERVAN ALTERACIONES CUTÁNEAS NI DEL PEZÓN.
LAS MAMAS ESTÁN COMPUESTAS POR SECTORES DISPERSOS DE DENSIDAD FIBROGLANDULAR (TIPO B).
NO SE OBSERVAN CALCIFICACIONES SOSPECHOSAS.
IMÁGENES NODULARES CON CARACTERES GANGLIONARES EN AMBAS REGIONES PECTOAXILARES.
AMBAS REGIONES PECTOAXILARES LIGERAMENTE PROMINENTES, A EXPENSAS DE TEJIDO ADIPOSO.
SIN CAMBIOS SIGNIFICATIVOS CON RESPECTO A MAMOGRAFÍA ANTERIOR DE FECHA 19-11-21.
CONCLUSIÓN:
- MAMOGRAFÍA DENTRO DE LOS PARÁMETROS NORMALES PARA LA EDAD DE LA PACIENTE.
- BI-RADS 1 (Según la ACR).
RECOMENDACIONES:
- SE SUGIERE CORRELACIÓN CON ECOGRAFÍA MAMARIA Y CONTROL MAMOGRÁFICO ANUAL.